EDAD: 36 años
INDICACIÓN: Mamas con prótesis - Control
HISTORIA FAMILIAR: No
TERAPIA HORMONAL: No
FUM: este mes
HIJOS: 1
MAMOGRAFÍA DIGITALIZADA BILATERAL CRÁNEO-CAUDAL Y MEDIO LATERAL OBLÍCUAS Y TÉCNICA DE EKLUND EN INCIDENCIAS CC
Mamas con prótesis de ubicación retroglandular.
Las mamas se presentan heterogéneamente densas que podría ocultar algunos nódulos pequeños (ACR tipo c).
En ambas mamas impresionan algunas opacidades nodulares de baja densidad, ovaladas y de márgenes oscurecidos, que miden entre 4 y 12 mm de diámetro mayor.
Los implantes se presentan íntegros, sin deformaciones ni desplazamientos.
No se observan calcificaciones sospechosas.
Se evidencian calcificaciones difusas, con caracteres cutáneos, en ambas mamas.
Imágenes nodulares con caracteres ganglionares en ambas regiones pectoaxilares.
CONCLUSIÓN:
- Mamas con prótesis.
- Mamas con áreas densas.
- Opacidades nodulares de naturaleza a determinar en ambas mamas.
- Calcificaciones con caracteres benignos en ambas mamas.
- BI-RADS ® 0 (según la ACR).
RECOMENDACIONES:
- Se sugiere ecografía mamaria para posterior recategorización.